EDAD: 35 años
INDICACIÓN: Primer control mamográfico
HISTORIA FAMILIAR: Tía(s)
TERAPIA HORMONAL: No
ÚLTIMA MENSTRUACIÓN: este mes
NÚMERO DE HIJOS: 2
MAMOGRAFÍA DIGITALIZADA BILATERAL CRÁNEO-CAUDAL Y MEDIO LATERAL OBLÍCUAS
No se observan alteraciones cutáneas ni del pezón.
Las mamas se presentan heterogéneamente densas que podría ocultar algunos nódulos pequeños (ACR tipo c).
En ambas mamas impresionan algunas áreas de asimetrías, de aspecto nodular, las cuales requerirán de evaluación ecográfica complementaria.
No se visualizan calcificaciones sospechosas de malignidad.
Imagen nodular con carácter ganglionar, en la región pectoaxilar izquierda.
IMPRESIÓN DIAGNÓSTICA Y VALORACIÓN:
-  Mamas con áreas densas.
- Asimetrías nodulares bilaterales, las cuales, según ecografía mamaria con la que contamos, corresponderían a formaciones nodulares sólidas y a quistes simples bilaterales.
-  En confrontación mamográfica y ecográfica, corresponde a BI-RADS ® 3 (según la ACR).
RECOMENDACIONES:
- Se sugiere control ecográfico semestral y control mamográfico según criterio del médico tratante.